Edad: 47 años
Motivo: Control
Antecedentes familiares: No
Terapia hormonal: ACO
Última menstruación: el mes pasado
Hijos: 3
MAMOGRAFÍA DIGITAL BILATERAL CRÁNEO-CAUDAL Y MEDIO LATERAL OBLÍCUAS
NO SE OBSERVAN ALTERACIONES CUTÁNEAS NI DEL MAMELÓN.-
LAS MAMAS ESTÁN COMPUESTAS POR SECTORES DISPERSOS DE DENSIDAD FIBROGLANDULAR (MAMAS TIPO B).
NO SE OBSERVAN CALCIFICACIONES SOSPECHOSAS.-
IMAGEN NODULAR VISUALIZADO PARCIALMENTE, CON CARÁCTER GANGLIONAR, EN LA REGIÓN PECTOAXILAR IZQUIERDA.-
CONCLUSIÓN:
- MAMOGRAFÍA DENTRO DE LOS PARÁMETROS NORMALES PARA LA EDAD DE LA PACIENTE.-
- BI-RADS 1 (Según la ACR).
RECOMENDACIONES:
- SE SUGIERE CORRELACIÓN CON ECOGRAFÍA MAMARIA Y CONTROL ANUAL.-